Edad: 54 años
Motivo: Control
Historia familiar: No
Tratamiento hormonal: No
FUM: el mes pasado
Hijos: 2
MAMOGRAFÍA DIGITALIZADA BILATERAL CRÁNEO-CAUDAL Y MEDIO LATERAL OBLÍCUAS
No se observan alteraciones cutáneas ni del pezón.
Las mamas están compuestas por sectores dispersos de densidad fibroglandular (ACR tipo b).
En el CII, plano medio de la mama derecha, se visualiza una pequeña imagen nodular ovalada, isodensa, circunscrita, de 4 mm de diámetro mayor, ya delimitada en mamografía anterior, con caracteres de ganglio linfático intramamario.
Se evidencian calcificaciones vasculares incipientes y puntiformes aisladas en ambas mamas.
No se visualizan calcificaciones sospechosas de malignidad.
Imagen nodular con carácter ganglionar, en la región pectoaxilar izquierda.
CONCLUSIÓN Y VALORACIÓN:
- Imagen nodular con carácter de GLI en la mama derecha.
- Calcificaciones con caracteres benignos en ambas mamas.
- BI-RADS ® 2 (según la ACR).
RECOMENDACIONES:
- Se sugiere control anual.